Edad: 51 años
Motivo del estudio: Control
Antecedentes familiares: Madre
Terapia hormonal: T4
Última menstruación: hace 5 años
Hijos: 2
MAMOGRAFÍA DIGITALIZADA BILATERAL CRÁNEO-CAUDAL Y MEDIO LATERAL OBLÍCUAS
No se observan alteraciones cutáneas ni del pezón.
Las mamas están compuestas por sectores dispersos de densidad fibroglandular (tipo b).
No se observan calcificaciones sospechosas.
Se evidencian calcificaciones vasculares incipientes y puntiformes aisladas en ambas mamas.
En ambas regiones pectoaxilares se visualiza estroma mamario, compatible con mama supernumeraria Tipo IV (clasificación de Kajava).
Imágenes nodulares con caracteres ganglionares, en ambas regiones pectoaxilares.
En estudio actual impresiona ligera disminución de la densidad mamaria, en comparación con mamografía anterior.
Observación: En ambas mamas se visualizan algunas imágenes densas redondeadas, las cuales corresponderían a defectos artefactuales.
CONCLUSIÓN:
- Calcificaciones con caracteres benignos en ambas mamas.
- Imagen sugerente de mama axilar bilateral.
- Bi-rads 2 (según la ACR).
RECOMENDACIONES:
- Se sugiere correlación con ecografía mamaria y control mamográfico anual.